Edad: 37 años
Motivo: Nódulo palpable en mama izquierda
Antecedentes familiares: No
Tratamiento hormonal: No
Número de hijos: 1
MAMOGRAFÍA DIGITALIZADA BILATERAL CRÁNEO-CAUDAL Y MEDIO LATERAL OBLÍCUAS
No se observan alteraciones cutáneas ni del pezón.
Las mamas se presentan heterogéneamente densas que podría ocultar algunos nódulos pequeños (ACR tipo c).
En ambas mamas se visualizan varias imágenes nodulares, más numerosas del lado izquierdo, ovaladas, isodensas y de márgenes oscurecidos, la de mayor tamaño se ubica en la unión de cuadrantes externos, plano posterior de la mama izquierda, y mide 18 mm de diámetro mayor.
No se observan calcificaciones sospechosas.
Se evidencian calcificaciones puntiformes aisladas en ambas mamas.
Imágenes nodulares con caracteres ganglionares en ambas regiones pectoaxilares.
CONCLUSIÓN:
- Mamas con áreas densas.
- Imágenes nodulares de naturaleza a determinar en ambas mamas.
- Calcificaciones con caracteres benignos en ambas mamas.
- BI-RADS ® 0 (según la ACR).
RECOMENDACIONES:
- Se sugiere ecografía mamaria para posterior recategorización.